EDAD: 57 años
MOTIVO DEL ESTUDIO: Control
HISTORIA FAMILIAR: No
TRATAMIENTO HORMONAL: No
ÚLTIMA MENSTRUACIÓN: hace 5 años
NÚMERO DE HIJOS: 4
MAMOGRAFÍA DIGITAL BILATERAL CRÁNEO-CAUDAL Y MEDIO LATERAL OBLÍCUAS
NO SE OBSERVAN ALTERACIONES CUTÁNEAS NI DEL MAMELÓN.
LAS MAMAS SE PRESENTAN HETEROGÉNEAMENTE DENSAS QUE PODRÍA OCULTAR ALGUNOS NÓDULOS PEQUEÑOS (MAMAS TIPO C).
EN EL CSE DE AMBAS MAMAS, SE VISUALIZAN DOS PEQUEÑAS IMÁGENES NODULARES OVALADAS, ISODENSAS, CIRCUNSCRITAS, UNA EN EL PLANO POSTERIOR DE LA MAMA DERECHA, DE 5 MM Y LA OTRA EN EL PLANO MEDIO DE LA MAMA IZQUIERDA, Y MIDE 4 MM DE DIÁMETRO MAYOR (¿GANGLIOS LINFÁTICOS INTRAMAMARIOS?).
NO SE OBSERVAN CALCIFICACIONES SOSPECHOSAS.
SE VISUALIZAN CALCIFICACIONES PUNTIFORMES AISLADAS EN AMBAS MAMAS.
PEQUEÑA IMAGEN NODULAR CON CARÁCTER GANLIONAR EN LA REGIÓN PECTOAXILAR DERECHA.
CONCLUSIÓN:
- MAMAS CON ÁREAS DENSAS.
- IMÁGENES NODULARES DE NATURALEZA A DETERMINAR EN AMBAS MAMAS.
- CALCIFICACIONES CON CARACTERES BENIGNOS EN AMBAS MAMAS.
- BI-RADS 0 (Según la ACR). Requerirá de estudio complementario.
RECOMENDACIONES:
- SE SUGIERE ECOGRAFÍA MAMARIA PARA POSTERIOR RECATEGORIZACIÓN.